Indicación: Control
Historia familiar: No
Tratamiento hormonal: No
Hijos: 2
MAMOGRAFÍA DIGITALIZADA BILATERAL CRÁNEO-CAUDAL Y MEDIO LATERAL OBLÍCUAS
LAS MAMAS SE PRESENTAN HETEROGÉNEAMENTE DENSAS QUE PODRÍA OCULTAR ALGUNOS NÓDULOS PEQUEÑOS (MAMAS TIPO C).
NO SE OBSERVAN CALCIFICACIONES SOSPECHOSAS.
SE VISUALIZAN CALCIFICACIONES PUNTIFORMES AISLADAS EN AMBAS MAMAS Y UNA ANULAR EN LA MAMA IZQUIERDA.
IMAGEN NODULAR VISUALIZADO PARCIALMENTE, CON CARÁCTER GANGLIONAR, EN LA REGIÓN PECTOAXILAR IZQUIERDA.
CONCLUSIÓN:
- MAMAS CON ÁREAS DENSAS.
- CALCIFICACIONES CON CARACTERES BENIGNOS EN AMBAS MAMAS.
- BI-RADS 2 (Según la ACR).
RECOMENDACIONES:
- SE SUGIERE CORRELACIÓN CON ECOGRAFÍA MAMARIA DEBIDO AL PATRÓN MAMOGRÁFICO.